Edad: 70 años
Motivo del estudio: Control
Antecedentes familiares: Madre
Terapia hormonal: No
FUM: hace 18 años
Número de hijos: 5

MAMOGRAFÍA DIGITALIZADA BILATERAL CRÁNEO-CAUDAL Y MEDIO LATERAL OBLÍCUAS
No se observan alteraciones cutáneas ni del pezón.
Las mamas están compuestas por tejido adiposo casi en su totalidad (ACR tipo a).
En el CSE, plano medio de la mama derecha, se visualiza una pequeña imagen nodular ovalada, isodensa, circunscripta, de 4 mm de diámetro mayor, con caracteres de ganglio linfático intramamario.
Se evidencian calcificaciones vasculares y anulares en ambas mamas.
No se observan calcificaciones sospechosas de malignidad.
Imágenes nodulares con caracteres ganglionares, en ambas regiones pectoaxilares.
Sin cambios significativos con respecto a mamografía anterior.
Ecografía mamaria con la que contamos informa mamas ecográficamente normales.
IMPRESIÓN DIAGNÓSTICA Y VALORACIÓN:
- Imagen nodular con carácter de GLI en mama derecha.
- Calcificaciones con caracteres benignos en ambas mamas.
- BI-RADS ® 2 (según la ACR).
RECOMENDACIONES:
- Se sugiere control mamográfico anual.